Edad: 66 años
Motivo: Control
Antecedentes familiares: No
Terapia hormonal: No
Última menstruación: hace 18 años
Hijos: 4
MAMOGRAFÍA DIGITALIZADA BILATERAL CRÁNEO-CAUDAL Y MEDIO LATERAL OBLÍCUAS
NO SE OBSERVAN ALTERACIONES CUTÁNEAS NI DEL PEZÓN.
LAS MAMAS ESTÁN COMPUESTAS POR SECTORES DISPERSOS DE DENSIDAD FIBROGLANDULAR (MAMAS TIPO B).
NO SE OBSERVAN CALCIFICACIONES SOSPECHOSAS.
SE VISUALIZAN CALCIFICACIONES VASCULARES EN AMBAS MAMAS Y REDONDEADAS AISLADAS EN LA MAMA IZQUIERDA
IMÁGENES NODULARES CON CARACTERES GANGLIONARES EN AMBAS REGIONES PECTOAXILARES.
SIN CAMBIOS SIGNIFICATIVOS CON RESPECTO A MAMOGRAFÍA ANTERIOR.
CONCLUSIÓN:
- CALCIFICACIONES CON CARACTERES BENIGNOS EN AMBAS MAMAS.
- BI-RADS 2 (Según la ACR).
RECOMENDACIONES:
- SE SUGIERE CONTROL MAMOGRÁFICO ANUAL.